Edad: 43 años
Indicación: Control prequirúrgico de prótesis mamaria
Historia familiar: No
Tratamiento hormonal: No
Última menstruación: este mes
Número de hijos: 3
MAMOGRAFÍA DIGITALIZADA BILATERAL CRÁNEO-CAUDAL Y MEDIO LATERAL OBLÍCUAS
No se observan alteraciones cutáneas ni del pezón.
Las mamas se presentan heterogéneamente densas que podría ocultar algunos nódulos pequeños (ACR tipo c).
No se visualizan calcificaciones sospechosas de malignidad.
Las regiones pectoaxilares abarcadas se presentan libres.
Ecografía mamaria anterior informa mamas ecográficamente normales.
CONCLUSIÓN Y VALORACIÓN:
- Mamas con áreas densas.
- BI-RADS ® 1 (según la ACR).
RECOMENDACIONES:
- Se sugiere controles según criterio del médico tratante.